Edad: 71 años
Indicación: Control
Historia familiar: Tía(s)
Terapia hormonal: No
Última menstruación: hace 20 años
Número de hijos: 2
MAMOGRAFÍA DIGITAL BILATERAL CRÁNEO-CAUDAL Y MEDIO LATERAL OBLÍCUAS
NO SE OBSERVAN ALTERACIONES CUTÁNEAS NI DEL MAMELÓN.
LAS MAMAS ESTÁN COMPUESTAS POR SECTORES DISPERSOS DE DENSIDAD FIBROGLANDULAR (MAMAS TIPO B).
EN EL CII, PLANO POSTERIOR DE LA MAMA IZQUIERDA, SE VISUALIZA UNA IMAGEN NODULAR OVALADA, ISODENSA, CIRCUNSCRIPTA, DE 6 MM DE DIÁMETRO MAYOR, LA CUAL NO PRESENTA CAMBIOS SIGNIFICATIVOS EN RELACIÓN A ESTUDIOS SIMILARES ANTERIORES.
NO SE OBSERVAN CALCIFICACIONES SOSPECHOSAS.
SE EVIDENCIAN CALCIFICACIONES VASCULARES INCIPIENTES, REDONDEADAS Y PUNTIFORMES AISLADAS EN AMBAS MAMAS.
IMÁGENES NODULARES CON CARACTERES GAGNLIONARES EN AMBAS REGIONES PECTOAXILARES.
CONCLUSIÓN:
- IMAGEN NODULAR EN MAMA IZQUIERDA.-
- CALCIFICACIONES CON CARACTERES BENIGNOS EN AMBAS MAMAS.-
ECOGRAFÍA MAMARIA DE FECHA 18-12-18 INFORMA QUISTE SIMPLE EN MAMA IZQUIERDA (BI-RADS 2).
RECOMENDACIONES:
- SE SUGIERE CORRELACIÓN CON ECOGRAFÍA MAMARIA ACTUALIZADA Y CONTROLES SEGÚN CRITERIO DEL MÉDICO TRATANTE.-